Edad: 44 años
Motivo: Nódulos mamarios bilaterales
Historia familiar: No
Terapia hormonal: ACO
Número de hijos: 1
MAMOGRAFÍA DIGITALIZADA BILATERAL CRÁNEO-CAUDAL Y MEDIO LATERAL OBLÍCUAS
No se observan alteraciones cutáneas ni del pezón.
Las mamas se presentan heterogéneamente densas que podría ocultar algunos nódulos pequeños (ACR tipo c).
En ambas mamas se visualizan algunas opacidades nodulares ovaladas, isodensas y de márgenes oscurecidos, la de mayor tamaño y mejor delimitación se ubica en el CSE, plano medio de la mama derecha y mide 16 mm de diámetro mayor, sin cambios significativos con respecto a mamografía anterior.
No se visualizan calcificaciones sospechosas.
Se evidencian calcificaciones vasculares incipientes en la mama derecha y puntiformes aisladas en ambas mamas.
Las regiones pectoaxilares abarcadas se presentan libres.
CONCLUSIÓN:
- Mamas con áreas densas.
- Calcificaciones con caracteres benignos en ambas mamas.
- Imágenes nodulares en ambas mamas, las cuales, según ecografía mamaria previa, corresponderían a quistes simples. BI-RADS ® 2 (según la ACR).
RECOMENDACIONES:
- Se sugiere correlación con ecografía mamaria actualizada.